Edad: 43 años
Indicación: Nódulos mamarios bilaterales por ecografía
Historia familiar: No
Terapia hormonal: No
Última menstruación: este mes
Número de hijos: 1

MAMOGRAFÍA DIGITALIZADA BILATERAL CRÁNEO-CAUDAL Y MEDIO LATERAL OBLÍCUAS
No se observan alteraciones cutáneas ni del pezón.
Las mamas se presentan heterogéneamente densas que podría ocultar algunos nódulos pequeños (ACR tipo c).
En ambas mamas se observan varias imágenes nodulares ovaladas, isodensas y de márgenes oscurecidos, que miden entre 5 y 11 mm de diámetro mayor, las de mayor tamaño ubicadas en la mama izquierda.
No se visualizan calcificaciones sospechosas de malignidad.
Imágenes nodulares con caracteres ganglionares, en ambas regiones pectoaxilares.
No se cuenta con mamografía previa para informe comparativo.
CONCLUSIÓN Y VALORACIÓN:
- Mamas con áreas densas.
- Imágenes nodulares en ambas mamas, las cuales, según ecografía mamaria con la que contamos, corresponderían a formaciones quísticas.
- En confrontación mamográfica y ecográfica, corresponde a BI-RADS ® 2 (según la ACR).
RECOMENDACIONES:
- Se sugiere control anual.